Edad: 53 años
Indicación: Primer control mamográfico
Antecedentes familiares: Madre
Terapia hormonal: No
FUM: el mes pasado
Hijos: 1
MAMOGRAFÍA DIGITAL BILATERAL CRÁNEO-CAUDAL Y MEDIO LATERAL OBLÍCUAS
NO SE OBSERVAN ALTERACIONES CUTÁNEAS NI DEL MAMELÓN.
LAS MAMAS SE PRESENTAN HETEROGÉNEAMENTE DENSAS QUE PODRÍAN OCULTAR ALGUNOS NÓDULOS PEQUEÑOS (MAMAS TIPO C).
NO SE OBSERVAN CALCIFICACIONES SOSPECHOSAS.
SE VISUALIZAN CALCIFICACIONES PUNTIFORMES AISLADAS EN AMBAS MAMAS.
IMÁGENES NODULARES VISUALIZADOS PARCIALMENTE, CON CARACTERES GANGLIONARES, EN LA REGIÓN PECTOAXILAR DERECHA.
CONCLUSIÓN:
- MAMAS CON ÁREAS DENSAS.
- CALCIFICACIONES CON CARACTERES BENIGNOS EN AMBAS MAMAS.
- BI-RADS 2 (Según la ACR).
RECOMENDACIONES:
- SE SUGIERE CORRELACIÓN CON ECOGRAFÍA MAMARIA DEBIDO AL PATRÓN MAMOGRÁFICO Y AL ANTECEDENTE DE LA PACIENTE.